Edad: 62 años
Motivo: Control
Antecedentes familiares: No
Terapia hormonal: No
FUM: hace 14 años
Número de hijos: 3
MAMOGRAFÍA DIGITAL BILATERAL CRÁNEO-CAUDAL Y MEDIO LATERAL OBLÍCUAS
NO SE OBSERVAN ALTERACIONES CUTÁNEAS NI DEL MAMELÓN.
LAS MAMAS ESTÁN COMPUESTAS POR TEJIDO ADIPOSO CASI EN SU TOTALIDAD (MAMAS TIPO A).
EN LA INCIDENCIA MLO, UNIÓN DE CUADRANTES, PLANO POSTERIOR DE LA MAMA DERECHA, SE VISUALIZA UNA IMAGEN NODULAR OVALADA, ISODENSA, CIRCUNSCRIPTA, DE 5 MM DE DIÁMETRO MAYOR, CON CARACTERES DE GANGLIO LINFÁTICO INTRAMAMARIO.
NO SE OBSERVAN CALCIFICACIONES SOSPECHOSAS.
SE EVIDENCIAN CALCIFICACIONES PUNTIFORMES AISLADAS EN AMBAS MAMAS.
IMÁGENES NODULARES CON CARACTERES GAGNLIONARES, EN AMBAS REGIONES PECTOAXILARES.
SIN CAMBIOS SIGNIFICATIVOS CON RESPECTO A MAMOGRAFÍA ANTERIOR REALIZADA EN FECHA 14-01-21 EN ESTE MISMO SERVICIO.
CONCLUSIÓN:
- IMAGEN NODULAR CON CARÁCTER DE GLI EN MAMA DERECHA.
- CALCIFICACIONES CON CARACTERES BENIGNOS EN AMBAS MAMAS.
- BI-RADS 2 (Según la ACR).
RECOMENDACIONES:
- SE SUGIERE CONTROL MAMOGRÁFICO ANUAL.